Edad: 48 años
Motivo: Control
Historia familiar: No
Terapia hormonal: T4
FUM: hace 4 meses
Hijos: 2

MAMOGRAFÍA DIGITALIZADA BILATERAL CRÁNEO-CAUDAL Y MEDIO LATERAL OBLÍCUAS
No se observan alteraciones cutáneas ni del pezón.
Las mamas se presentan heterogéneamente densas que podría ocultar algunos nódulos pequeños (mamas tipo c).
En el CSE, plano posterior de la mama izquierda, se visualiza una imagen nodular ovalada, isodensa, circunscrita, de 8 mm de diámetro mayor, con caracteres de ganglio linfático intramamario.
No se observan calcificaciones sospechosas.
Imágenes nodulares con caracteres ganglionares en ambas regiones pectoaxilares.
CONCLUSIÓN:
- Mamas con áreas densas.
- Imagen nodular con carácter de GLI en la mama izquierda.
- Bi-rads 2 (según la ACR).
RECOMENDACIONES:
- Se sugiere correlación con ecografía mamaria debido al patrón mamográfico.